Edad: 53 años
Indicación: Cirugía conservadora de mama derecha por Cancer hace 3 años
Antecedentes familiares: No
Terapia hormonal: Tamoxifeno
FUM: hace 3 años
Hijos: 2

MAMOGRAFÍA DIGITALIZADA BILATERAL CRÁNEO-CAUDAL Y MEDIO LATERAL OBLÍCUAS
Mamas asimétricas, siendo la de menor tamaño la del lado derecho.
Las mamas están compuestas por tejido adiposo casi en su totalidad (ACR tipo a).
En la mama derecha, se observa retracción y engrosamiento cutáneo periareolar, con distorsión de la arquitectura parenquimatosa retroareolar, a correlacionar con antecedente quirúrgico.
En unión de cuadrantes, plano medio de la mama derecha, se visualiza una opacidad nodular ovalada, isodensa, circunscrita, de 11 mm de diámetro mayor.
Se evidencian calcificaciones puntiformes aisladas en ambas mamas.
No se visualizan calcificaciones sospechosas de malignidad.
Imágenes nodulares con caracteres ganglionares en la región pectoaxilar izquierda.
CONCLUSIÓN:
- Área de distorsión de la arquitectura parenquimatosa en mama derecha, en probable relación a cambios posquirúrgicos.
- Opacidad nodular de naturaleza a determinar en la mama derecha.
- Calcificaciones con caracteres benignos en ambas mamas.
- BI-RADS ® 0 (según la ACR). Requerirá de estudio complementario.
RECOMENDACIONES:
- Se sugiere correlación con ecografía mamaria actualizada para posterior recategorización.